Edad: 61 años
Motivo del estudio: Control
Antecedentes familiares: No
Tratamiento hormonal: T4
Última menstruación: hace 5 años
Número de hijos: 2

MAMOGRAFÍA DIGITALIZADA BILATERAL CRÁNEO-CAUDAL Y MEDIO LATERAL OBLÍCUAS
No se observan alteraciones cutáneas ni del pezón.
Las mamas se presentan heterogéneamente densas que podrían ocultar algunos nódulos pequeños (ACR tipo c).
No se visualizan calcificaciones sospechosas de malignidad.
Se evidencian calcificaciones vasculares incipientes en ambas mamas.
Imágenes nodulares con caracteres ganglionares en ambas regiones pectoaxilares.
No se cuenta con estudios anteriores para informe comparativo.
CONCLUSIÓN Y VALORACIÓN:
- Mamas con áreas densas.
- Calcificaciones con caracteres benignos en ambas mamas.
- BI-RADS ® 2 (según la ACR).
RECOMENDACIONES:
- Se sugiere correlación con ecografía mamaria debido al patrón mamográfico.